EDAD: 57 años
INDICACIÓN: Control
HISTORIA FAMILIAR: No
TERAPIA HORMONAL: No
FUM: hace 2 años
HIJOS: 0

MAMOGRAFÍA DIGITALIZADA BILATERAL CRÁNEO-CAUDAL Y MEDIO LATERAL OBLÍCUAS
No se observan alteraciones cutáneas ni del pezón.
Las mamas están compuestas por tejido adiposo casi en su totalidad (ACR tipo a).
No se observan calcificaciones sospechosas.
Se evidencian calcificaciones vasculares incipientes en ambas mamas y una calcificación anular en la mama derecha.
Imágenes nodulares con caracteres ganglionares, en la región pectoaxilar derecha.
Sin cambios significativos con respecto a mamografía anterior.
CONCLUSIÓN:
- Calcificaciones con caracteres benignos en ambas mamas.
- BI-RADS ® 2 (según la ACR).
RECOMENDACIONES:
- Se sugiere control mamográfico anual.